EDAD: 46 años
MOTIVO DEL ESTUDIO: Control
ANTECEDENTES FAMILIARES: No
TERAPIA HORMONAL: T4
ÚLTIMA MENSTRUACIÓN: este mes
HIJOS: 2

MAMOGRAFÍA DIGITAL BILATERAL CRÁNEO-CAUDAL Y MEDIO LATERAL OBLÍCUAS
No se observan alteraciones cutáneas ni del mamelón.
Las mamas se presentan heterogéneamente densas, que podría ocultar algunos nódulos pequeños (ACR tipo c).
En el CSE, plano medio de la mama izquierda, se visualiza una imagen nodular ovalada, isodensa, circunscrita, de 7 mm de diámetro mayor, ya delimitada en mamografía anterior.
Se evidencian calcificaciones redondeadas aisladas en ambas mamas.
No se observan calcificaciones sospechosas.
Imágenes nodulares visualizados parcialmente, con caracteres ganglionares, en ambas regiones pectoaxilares.
CONCLUSIÓN:
- Mamas con áreas densas.
- Imagen nodular en mama izquierda, la cual, según última ecografía mamaria con la que contamos, correspondería a formación quística con finos tabiques.
- Calcificaciones con caracteres benignos en ambas mamas.
- Bi-rads 2 (según la ACR).
RECOMENDACIONES:
- Se sugiere control anual.